EDAD: 65 años
MOTIVO: Primer control mamográfico
ANTECEDENTES FAMILIARES: No
TRATAMIENTO HORMONAL: No
ÚLTIMA MENSTRUACIÓN: hace 15 años
NÚMERO DE HIJOS: 3

MAMOGRAFÍA DIGITAL BILATERAL CRÁNEO-CAUDAL Y MEDIO LATERAL OBLÍCUAS
NO SE OBSERVAN ALTERACIONES CUTÁNEAS NI DEL MAMELÓN.
LAS MAMAS ESTÁN COMPUESTAS POR SECTORES DISPERSOS DE DENSIDAD FIBROGLANDULAR (MAMAS TIPO B).
NO SE OBSERVAN CALCIFICACIONES SOSPECHOSAS.
SE VISUALIZAN CALCIFICACIONES VASCULARES INCIPIENTES Y PUNTIFORMES AISLADAS EN AMBAS MAMAS Y UNA ANULAR EN LA MAMA DERECHA.
IMÁGENES NODULARES CON CARACTERES GANGLIONARES EN AMBAS REGIONES PECTOAXILARES.
CONCLUSIÓN:
- CALCIFICACIONES CON CARACTERES BENIGNOS EN AMBAS MAMAS.
- BI-RADS 2 (Según la ACR).
RECOMENDACIONES:
- SE SUGIERE CORRELACIÓN CON ECOGRAFÍA MAMARIA Y CONTROL MAMOGRÁFICO ANUAL.